Edad: 59 años
Indicación: Control
Antecedentes familiares: Hermana(s)
Terapia hormonal: No
FUM: hace 6 años
Hijos: 3
MAMOGRAFÍA DIGITALIZADA BILATERAL CRÁNEO-CAUDAL Y MEDIO LATERAL OBLÍCUAS
No se observan alteraciones cutáneas ni del pezón.
Las mamas están compuestas por sectores dispersos de densidad fibroglandular (ACR tipo b).
En ambas mamas impresionan algunas pequeñas opacidades nodulares ovaladas, isodensas y de márgenes oscurecidos, que miden entre 4 y 5 mm de diámetro mayor.
Se evidencian calcificaciones puntiformes aisladas en ambas mamas.
No se visualizan calcificaciones sospechosas de malignidad.
Imágenes nodulares con caracteres ganglionares en ambas regiones pectoaxilares.
No se cuenta con estudios previos para informe comparativo.
CONCLUSIÓN Y VALORACIÓN:
- Opacidades nodulares de naturaleza a determinar en ambas mamas.
- Calcificaciones con caracteres benignos en ambas mamas.
- BI-RADS ® 0 (según la ACR). Requerirá de estudio complementario.
RECOMENDACIONES:
- Se sugiere correlación con ecografía mamaria para posterior recategorización.